Edad: 57 años
Motivo del estudio: Control
Historia familiar: No
Terapia hormonal: T4
Última menstruación: hace 7 años
Número de hijos: 2

MAMOGRAFÍA DIGITALIZADA BILATERAL CRÁNEO-CAUDAL Y MEDIO LATERAL OBLÍCUAS
No se observan alteraciones cutáneas ni del pezón.
Las mamas se presentan heterogéneamente densas que podrían ocultar algunos nódulos pequeños (ACR tipo c).
En ambas mamas impresionan algunas opacidades nodulares ovaladas, isodensas y de márgenes oscurecidos, que miden entre 4 y 6 mm de diámetro mayor, no descritas en mamografía anterior.
No se observan calcificaciones sospechosas.
Se evidencian calcificaciones redondeadas aisladas en ambas mamas.
Imágenes nodulares con caracteres ganglionares en ambas regiones pectoaxilares.
CONCLUSIÓN:
- Mamas con áreas densas.
- Opacidades nodulares en ambas mamas.
- Calcificaciones con caracteres benignos en ambas mamas.
Ecografía mamaria previa informa formación quística aislada en la mama izquierda.
- BI-RADS ® 2 (según la ACR).
RECOMENDACIONES:
- Se sugiere correlación con ecografía mamaria actualizada y control mamográfico anual.